EDAD: 52 años
MOTIVO: Control
HISTORIA FAMILIAR: No
TRATAMIENTO HORMONAL: T4
FUM: el mes pasado
NÚMERO DE HIJOS: 2
MAMOGRAFÍA DIGITAL BILATERAL CRÁNEO-CAUDAL Y MEDIO LATERAL OBLÍCUAS
NO SE OBSERVAN ALTERACIONES CUTÁNEAS NI DEL MAMELÓN.
LAS MAMAS ESTÁN COMPUESTAS POR TEJIDO ADIPOSO CASI EN SU TOTALIDAD (MAMAS TIPO A).
EN LA INCIDENCIA CC, REGIÓN RETROAREOLAR DE LA MAMA DERECHA, SE VISUALIZA UN ÁREA DE ASIMETRÍA, LA CUAL PODRÍA CORRESPONDER A UNA SUPERPOSICIÓN ESTROMAL Y REQUERIRÁ DE ESTUDIO COMPLEMENTARIO.
NO SE OBSERVAN CALCIFICACIONES SOSPECHOSAS.
IMÁGENES NODULARES CON CARACTERES GANGLIONARES EN AMBAS REGIONES PECTOAXILARES.
CONCLUSIÓN:
- ÁREA DE ASIMETRÍA EN MAMA DERECHA.
- BI-RADS 0 (Según la ACR). Requerirá de estudio complementario.
RECOMENDACIONES:
- SE SUGIERE ECOGRAFÍA MAMARIA PARA POSTERIOR RECATEGORIZACIÓN.